Edad: 56 años
Motivo: Control
Historia familiar: No
Terapia hormonal: No
Última menstruación: hace 16 años
Hijos: 4

MAMOGRAFÍA DIGITAL BILATERAL CRÁNEO-CAUDAL Y MEDIO LATERAL OBLÍCUAS
NO SE OBSERVAN ALTERACIONES CUTÁNEAS NI DEL MAMELÓN.
LAS MAMAS ESTÁN COMPUESTAS POR TEJIDO ADIPOSO CASI EN SU TOTALIDAD (MAMAS TIPO A).
NO SE OBSERVAN CALCIFICACIONES SOSPECHOSAS.
SE EVIDENCIAN CALCIFICACIONES VASCULARES INCIPIENTES EN AMBAS MAMAS.
IMAGEN NODULAR VISUALIZADO PARCIALMENTE, CON CARÁCTER GANGLIONAR, EN LA REGIÓN PECTOAXILAR DERECHA.
SIN CAMBIOS SIGNIFICATIVOS CON RESPECTO A MAMOGRAFÍAS ANTERIORES REALIZADAS EN EL 2017, 2018 Y 2019 EN ESTE MISMO SERVICIO.
CONCLUSIÓN:
- CALCIFICACIONES CON CARACTERES BENIGNOS EN AMBAS MAMAS.
- BI-RADS 2 (Según la ACR).
RECOMENDACIONES:
- SE SUGIERE CONTROL MAMOGRÁFICO ANUAL.